EDAD: 45 años
MOTIVO DEL ESTUDIO: Paciente refiere Cx de mama derecha en enero del 2023
ANTECEDENTES FAMILIARES: No
TERAPIA HORMONAL: T4
FUM: el mes pasado
HIJOS: 1

MAMOGRAFÍA DIGITALIZADA BILATERAL CRÁNEO-CAUDAL Y MEDIO LATERAL OBLÍCUAS
No se observan alteraciones cutáneas ni del pezón.
Las mamas se presentan heterogéneamente densas que podrían ocultar algunos nódulos pequeños (ACR tipo c).
En la unión de cuadrantes superiores, plano medio de la mama derecha, impresiona un área de asimetría focal y en la incidencia MLO, región superior, plano posterior de la mama izquierda, un área de asimetría de aspecto nodular, ya visualizadas en mamografía anterior y las cuales no presentan cambios significativos.
Se evidencian calcificaciones puntiformes aisladas en ambas mamas.
No se visualizan calcificaciones sospechosas de malignidad.
Imágenes nodulares con caracteres ganglionares, en ambas regiones pectoaxilares.
CONCLUSIÓN Y VALORACIÓN:
- Mamas con áreas densas.
- Área de asimetría focal en la mama derecha.
- Asimetría nodular en la mama izquierda.
- Calcificaciones con caracteres benignos en ambas mamas.
- BI-RADS ® 0 (según la ACR).
RECOMENDACIONES:
- Se sugiere correlación con ecografía mamaria para posterior recategorización.